Edad: 42 años
Motivo del estudio: Control
Antecedentes familiares: Madre
Tratamiento hormonal: No
Última menstruación: este mes
Hijos: 3
MAMOGRAFÍA DIGITALIZADA BILATERAL CRÁNEO-CAUDAL Y MEDIO LATERAL OBLÍCUAS
NO SE OBSERVAN ALTERACIONES CUTÁNEAS NI DEL PEZÓN.
LAS MAMAS SE PRESENTAN HETEROGÉNEAMENTE DENSAS QUE PODRÍA OCULTAR ALGUNOS NÓDULOS PEQUEÑOS (MAMAS TIPO C).
EN AMBAS MAMAS IMPRESIONAN ALGUNAS OPACIDADES NODULARES OVALADAS, ISODENSAS Y DE MÁRGENES OSCURECIDOS, QUE MIDEN ENTRE 3 Y 8 MM DE DIÁMETRO MAYOR.
NO SE OBSERVAN CALCIFICACIONES SOSPECHOSAS.
IMÁGENES NODULARES CON CARACTERES GANGLIONARES EN AMBAS REGIONES PECTOAXILARES.
CONCLUSIÓN:
-   MAMAS CON ÁREAS DENSAS.
- OPACIDADES NODULARES EN AMBAS MAMAS, LAS CUALES SEGÚN ECOGRAFÍAS MAMARIAS PREVIAS, CORRESPONDERÍAN A QUISTES SIMPLES.
- BI-RADS 2 (Según la ACR).
RECOMENDACIONES:
- SE SUGIERE CONTRO ANUAL.